EDAD: 50 años
MOTIVO DEL ESTUDIO: Control
HISTORIA FAMILIAR: Madre
TERAPIA HORMONAL: ACI
FUM: el mes pasado
HIJOS: 2

MAMOGRAFÍA DIGITALIZADA BILATERAL CRÁNEO-CAUDAL Y MEDIO LATERAL OBLÍCUAS
No se observan alteraciones cutáneas ni del pezón.
Las mamas se presentan heterogéneamente densas que podría ocultar algunos nódulos pequeños (ACR tipo c).
En ambas mamas impresionan algunas áreas de asimetrías, de aspecto nodular, no descritas en mamografía anterior, y las cuales requerirán de evaluación complementaria.
Se evidencian calcificaciones puntiformes aisladas en ambas mamas.
No se visualizan calcificaciones sospechosas de malignidad.
Imágenes nodulares con caracteres ganglionares, en la región pectoaxilar izquierda.
CONCLUSIÓN Y VALORACIÓN:
- Mamas con áreas densas.
- Asimetrías nodulares bilaterales.
- Calcificaciones con caracteres benignos en ambas mamas.
- BI-RADS ® 0 (según la ACR).
RECOMENDACIONES:
- Se sugiere correlación con ecografía mamaria para posterior recategorización.